Edad: 62 años
Motivo del estudio: Control
Antecedentes familiares: No
Terapia hormonal: T4
Última menstruación: hace 14 años
Número de hijos: 3

MAMOGRAFÍA DIGITALIZADA BILATERAL CRÁNEO-CAUDAL Y MEDIO LATERAL OBLÍCUAS
No se observan alteraciones cutáneas ni del pezón.
Las mamas están compuestas por sectores dispersos de densidad fibroglandular (ACR tipo b).
No se logra apreciar nódulos, asimetrías ni distorsión de la arquitectura parenquimatosa.
No se visualizan calcificaciones sospechosas de malignidad.
Imágenes nodulares visualizados parcialmente, con caracteres ganglionares, en ambas regiones pectoaxilares.
No se cuenta con estudios anteriores para informe comparativo.
CONCLUSIÓN Y VALORACIÓN:
- Mamografía dentro de los parámetros normales para la edad de la paciente.
- BI-RADS ® 1 (según la ACR).
RECOMENDACIONES:
- Se sugiere control anual.